EDAD: 64 años
MOTIVO DEL ESTUDIO: Control
ANTECEDENTES FAMILIARES: No
TERAPIA HORMONAL: No
FUM: hace 15 años
NÚMERO DE HIJOS: 3

MAMOGRAFÍA DIGITAL BILATERAL CRÁNEO-CAUDAL Y MEDIO LATERAL OBLÍCUAS
NO SE OBSERVAN ALTERACIONES CUTÁNEAS NI DEL MAMELÓN.-
LAS MAMAS SE PRESENTAN HETEROGÉNEAMENTE DENSAS QUE PODRÍA OCULTAR ALGUNOS NÓDULOS PEQUEÑOS (MAMAS TIPO C).-
EN AMBAS MAMAS IMPRESIONAN ALGUNAS OPACIDADES NODULARES OVALADAS, ISODENSAS Y DE MÁRGENES OSCURECIDOS, QUE MIDEN ENTRE 3 Y 6 MM DE DIÁMETRO MAYOR, LAS CUALES REQUERIRÁN DE EVALUACIÓN ECOGRÁFICA COMPLEMENTARIA.-
NO SE OBSERVAN  CALCIFICACIONES SOSPECHOSAS.-
SE EVIDENCIAN CALCIFICACIONES VASCULARES INCIPIENTES Y PUNTIFORMES AISLADAS EN AMBAS MAMAS.-
IMÁGENES NODULARES CON CARACTERES GANGLIONARES EN AMBAS REGIONES PECTOAXILARES.-
CONCLUSIÓN:
- MAMAS CON ÁREAS DENSAS.-
- OPACIDADES NODULARES DE NATURALEZA A DETERMINAR EN AMBAS MAMAS.-
- CALCIFICACIONES CON CARACTERES BENIGNOS EN AMBAS MAMAS.-
- BI-RADS 0 (Según la ACR). Requerirá de estudio complementario.-
RECOMENDACIONES:
- SE SUGIERE ECOGRAFÍA MAMARIA PARA POSTERIOR RECATEGORIZACIÓN.-